Edad: 48 años
Indicación: Control
Antecedentes familiares: No
Tratamiento hormonal: No
FUM: este mes
Número de hijos: 1
MAMOGRAFÍA DIGITALIZADA BILATERAL CRÁNEO-CAUDAL Y MEDIO LATERAL OBLÍCUAS
No se observan alteraciones cutáneas ni del pezón.
Las mamas se presentan heterogéneamente densas que podría ocultar algunos nódulos pequeños (ACR tipo c).
En ambas mamas se observan varias opacidades nodulares ovaladas, isodensas y de márgenes oscurecidos, que miden entre 4 y 12 mm de diámetro mayor.
En la incidencia MLO, región superior, plano posterior de la mama derecha, impresiona un área de asimetría, la cual podría corresponder a una superposición estromal, y requerirá de evaluación complementaria.
Se evidencian calcificaciones puntiformes aisladas en ambas mamas.
No se visualizan calcificaciones sospechosas de malignidad.
Imágenes nodulares con caracteres ganglionares, en ambas regiones pectoaxilares.
No se cuenta con estudios previos para informe comparativo.
IMPRESIÓN DIAGNOSTICA Y VALORACIÓN:
- Mamas con áreas densas.
- Opacidades nodulares, de naturaleza a determinar, en ambas mamas.
- Área de asimetría en mama derecha.
- Calcificaciones con caracteres benignos en ambas mamas.
- BI-RADS ® 0 (según la ACR). Requerirá de estudio complementario.
RECOMENDACIONES:
- Se sugiere correlación con ecografía mamaria para posterior recategorización.